Edad: 52 años
Indicación: Control
Antecedentes familiares: No
Terapia hormonal: No
FUM: hace 2 años
Número de hijos: 2

MAMOGRAFÍA DIGITALIZADA BILATERAL CRÁNEO-CAUDAL Y MEDIO LATERAL OBLÍCUAS
NO SE OBSERVAN ALTERACIONES CUTÁNEAS NI DEL PEZÓN.
LAS MAMAS ESTÁN COMPUESTAS POR SECTORES DISPERSOS DE DENSIDAD FIBROGLANDULAR (MAMAS TIPO B).
EN AMBAS MAMAS IMPRESIONAN ALGUNAS IMÁGENES NODULARES OVALADAS, ISODENSAS, CIRCUNSCRITAS, QUE MIDEN ENTRE 4 Y 6 MM DE DIÁMETRO MAYOR.
NO SE OBSERVAN CALCIFICACIONES SOSPECHOSAS.
SE VISUALIZAN CALCIFICACIONES PUNTIFORMES AISLADAS EN AMBAS MAMAS.
IMÁGENES NODULARES CON CARACTERES GANGLIONARES EN AMBAS REGIONES PECTOAXILARES.
OBS: EN LA INCIDENCIAS DEL LADO IZQUIERDO SE EVIDENCIAN MÚLTIPLES IMÁGENES DENSAS LINEALES Y PUNTIFORMES, QUE CORRESPONDERÍAN A DEFECTOS ARTEFACTUALES.
CONCLUSIÓN:
- IMÁGENES NODULARES DE NATURALEZA A DETERMINAR EN AMBAS MAMAS.
- CALCIFICACIONES CON CARACTERES BENIGNOS EN AMBAS MAMAS.
- BI-RADS 0 (Según la ACR). Requerirá de estudio complementario.
RECOMENDACIONES:
- SE SUGIERE ECOGRAFÍA MAMARIA PARA POSTERIOR RECATEGORIZACIÓN.